Edad: 34 años
Motivo: Mastalgia izquierda - Primer control mamográfico
Historia familiar: No
Tratamiento hormonal: No
Última menstruación: el mes pasado

MAMOGRAFÍA DIGITALIZADA BILATERAL CRÁNEO-CAUDAL Y MEDIO LATERAL OBLÍCUAS
NO SE OBSERVAN ALTERACIONES CUTÁNEAS NI DEL PEZÓN.
LAS MAMAS SON MUY DENSAS, LO QUE DISMINUYE LA SENSIBILIDAD MAMOGRÁFICA (MAMAS TIPO D).
NO SE OBSERVAN CALCIFICACIONES SOSPECHOSAS.
LAS REGIONES PECTOAXILARES ABARCADAS SE PRESENTAN LIBRES.
CONCLUSIÓN:
- MAMAS DENSAS.
- BI-RADS 1 (Según la ACR).
RECOMENDACIONES:
- SE SUGIERE ECOGRAFÍA MAMARIA DEBIDO AL PATRÓN MAMOGRÁFICO Y CONTROLES SEGÚN CRITERIO DEL MÉDICO TRATANTE.